EDAD: 56 años
INDICACIÓN: Primer control mamográfico
ANTECEDENTES FAMILIARES: No
TERAPIA HORMONAL: No
FUM: hace 6 años
HIJOS: 8
MAMOGRAFÍA DIGITALIZADA BILATERAL CRÁNEO-CAUDAL Y MEDIO LATERAL OBLÍCUAS
No se observan alteraciones cutáneas ni del pezón.
Las mamas están compuestas por sectores dispersos de densidad fibroglandular (mamas tipo b).
No se observan calcificaciones sospechosas.
Se visualizan calcificaciones vasculares en ambas mamas.
Pequeña imagen nodular con carácter ganglionar, en la región pectoaxilar derecha.
CONCLUSIÓN:
- Calcificaciones con caracteres benignos en ambas mamas.
- Bi-rads 2 (según la ACR).
RECOMENDACIONES:
- Se sugiere control mamográfico anual.